Edad: 52 años
Motivo: Control
Antecedentes familiares: Tía(s)
Tratamiento hormonal: No
Última menstruación: hace 2 años
Hijos: 3

MAMOGRAFÍA DIGITALIZADA BILATERAL CRÁNEO-CAUDAL Y MEDIO LATERAL OBLÍCUAS
No se observan alteraciones cutáneas ni del pezón.
Las mamas están compuestas por sectores dispersos de densidad fibroglandular (ACR tipo b).
Se evidencian calcificaciones puntiformes aisladas en ambas mamas.
No se visualizan calcificaciones sospechosas de malignidad.
Imágenes nodulares con caracteres ganglionares, en la región pectoaxilar izquierda.
No se cuenta con estudios previos para informe comparativo.
CONCLUSIÓN Y VALORACIÓN:
- Calcificaciones con caracteres benignos en ambas mamas.
- BI-RADS ® 2 (según la ACR).
RECOMENDACIONES:
- Se sugiere correlación con ecografía mamaria y control mamográfico anual.